Edad: 41 años
Motivo del estudio: Control
Historia familiar: No
Terapia hormonal: No
FUM: este mes
Número de hijos: 2
MAMOGRAFÍA DIGITALIZADA BILATERAL CRÁNEO-CAUDAL Y MEDIO LATERAL OBLÍCUAS
No se observan alteraciones cutáneas ni del pezón.
Las mamas están compuestas por sectores dispersos de densidad fibroglandular (ACR tipo b).
En la incidencia MLO, región superior, plano posterior de la mama izquierda, se visualiza una imagen nodular ovalada, isodensa, circunscrita, de 5 mm de diámetro mayor, con caracteres de ganglio linfático intramamario.
No se evidencian calcificaciones sospechosas de malignidad.
Imágenes nodulares con caracteres ganglionares en ambas regiones pectoaxilares.
Sin cambios significativos con respecto a mamografía anterior.
CONCLUSIÓN:
- Imagen nodular con carácter de GLI en la mama izquierda.
- BI-RADS ® 2 (según la ACR).
RECOMENDACIONES:
- Se sugiere correlación con ecografía mamaria y control mamográfico anual.